EDAD: 67 años
INDICACIÓN: Control
ANTECEDENTES FAMILIARES: Hija
TERAPIA HORMONAL: No
ÚLTIMA MENSTRUACIÓN: hace 16 años

MAMOGRAFÍA DIGITALIZADA BILATERAL CRÁNEO-CAUDAL Y MEDIO LATERAL OBLÍCUAS
No se observan alteraciones cutáneas ni del pezón.
Las mamas están compuestas por sectores dispersos de densidad fibroglandular (mamas tipo b).
En la unión de cuadrantes externos, plano medio de la mama derecha, impresiona una opacidad nodular ovalada, isodensa y de márgenes oscurecidos, la cual mide 6 mm de diámetro mayor.
No se observan calcificaciones sospechosas.
Se evidencian calcificaciones vasculares y redondeadas aisladas en ambas mamas.
Imágenes nodulares con caracteres ganglionares en ambas regiones pectoaxilares.
CONCLUSIÓN:
- Opacidad nodular de naturaleza a determinar en la mama derecha.
- Calcificaciones con caracteres benignos en ambas mamas.
- Bi-rads 0 (según la ACR). Requerirá de estudio complementario.
RECOMENDACIONES:
- Se sugiere ecografía mamaria para posterior recategorización.